Edad: 51 años
Motivo del estudio: Control
Antecedentes familiares: No
Tratamiento hormonal: No
Última menstruación: hace 6 años
Número de hijos: 2

MAMOGRAFÍA DIGITALIZADA BILATERAL CRÁNEO-CAUDAL Y MEDIO LATERAL OBLÍCUAS
No se observan alteraciones cutáneas ni del pezón.
Las mamas se presentan heterogéneamente densas que podría ocultar algunos nódulos pequeños (ACR tipo c).
En la incidencia MLO, región superior, plano posterior de la mama izquierda, se visualiza un área de asimetría, de aspecto nodular, ya delimitada en mamografía anterior.
No se evidencian sospechosas de malignidad.
Se observan calcificaciones vasculares incipientes en ambas mamas.
Imágenes nodulares visualizados parcialmente, con caracteres ganglionares, en la región pectoaxilar derecha.
CONCLUSIÓN Y VALORACIÓN:
- Mamas con áreas densas.
- Asimetría nodular en mama izquierda.
- Calcificaciones con caracteres benignos en ambas mamas.
- BI-RADS ® 0 (según la ACR).
RECOMENDACIONES:
- Se sugiere ecografía mamaria para posterior recategorización.